Edad: 41 años
Motivo: Control
Antecedentes familiares: No
Tratamiento hormonal: No
Hijos: 3
MAMOGRAFÍA DIGITALIZADA BILATERAL CRÁNEO-CAUDAL Y MEDIO LATERAL OBLÍCUAS
No se observan alteraciones cutáneas ni del pezón.
Las mamas se presentan heterogéneamente densas que podría ocultar algunos nódulos pequeños (mamas tipo c).
No se observan calcificaciones sospechosas.
Se visualizan calcificaciones anulares difusas en ambas mamas, con caracteres de calcificaciones cutáneas.
Imágenes nodulares con caracteres ganglionares en ambas regiones pectoaxilares.
CONCLUSIÓN:
- Mamas con áreas densas.
- Calcificaciones con caracteres benignos en ambas mamas.
Ecografía mamaria previa informa quiste simple en mama izquierda.
- Bi-rads 2 (según la ACR).
RECOMENDACIONES:
- Se sugiere control anual.